Edad: 67 años
Motivo: Control
Antecedentes familiares: No
Tratamiento hormonal: No
Última menstruación: hace 20 años
Hijos: 0
MAMOGRAFÍA DIGITAL BILATERAL CRÁNEO-CAUDAL Y MEDIO LATERAL OBLÍCUAS
NO SE OBSERVAN ALTERACIONES CUTÁNEAS NI DEL MAMELÓN.
LAS MAMAS SE PRESENTAN HETEROGÉNEAMENTE DENSAS QUE PODRÍAN OCULTAR ALGUNOS NÓDULOS PEQUEÑOS, OBSERVÁNDOSE MAYOR CONFLUENCIA ESTROMAL EN AMBAS REGIONES RETROAREOLARES (MAMAS TIPO C).
EN AMBAS MAMAS IMPRESIONAN ALGUNAS OPACIDADES NODULARES OVALADAS, ISODENSAS Y DE MÁRGENES OSCURECIDOS, QUE MIDEN ENTRE 3 Y 6 MM DE DIÁMETRO MAYOR, LAS CUALES REQUERIRÁN DE EVALUACIÓN ECOGRÁFICA.
EN LA INCIDENCIA MLO, REGIÓN SUEPRIOR, PLANO POSTERIOR DE LA MAMA DERECHA, SE VISUALIZA UN ÁREA DE ASIMETRÍA, DE ASPECTO NODULAR, YA VISUALIZADA EN MAMOGRAFÍA ANTERIOR, SUGERENTE DE ESTUDIO COMPLEMENTARIO.
EN LA MAMA IZQUIERDA SE OBSERVAN ALGUNAS CALCIFICACIONES GROSERAS, EN “PALOMITAS DE MAÍZ”, CON CARACTERES DE FIBROADENOMAS INVOLUTIVOS CALCIFICADOS.
SE EVIDENCIAN CALCIFICACIONES REDONDEADAS AISLADAS EN AMBAS MAMAS.
IMAGEN NODULAR CON CARÁCTER GANGLIONAR, EN LA REGIÓN PECTOAXILAR DERECHA.
SIN CAMBIOS SIGNIFICATIVOS CON RESPECTO A MAMOGRAFÍA ANTERIOR DE FECHA 06-02-21.
CONCLUSIÓN:
- MAMAS CON ÁREAS DENSAS.
- OPACIDADES NODULARES DE NATURALEZA A DETERMINAR EN AMBAS MAMAS.
- ÁREA DE ASIMETRÍA EN MAMA DERECHA, SIN CAMBIOS CON RESPECTO A ESTUDIO ANTERIOR.
- IMÁGENES CON CARACTERES DE FIBROADENOMAS CALCIFICADOS EN MAMA IZQUIERDA.
- CALCIFICACIONES CON CARACTERES BENIGNOS EN AMBAS MAMAS.
- BI-RADS 0 (Según la ACR). Requerirá de estudio complementario.
RECOMENDACIONES:
- SE SUGIERE ECOGRAFÍA MAMARIA PARA POSTERIOR RECATEGORIZACIÓN.